Edad: 58 años
Indicación: Control
Antecedentes familiares: No
Terapia hormonal: No
Última menstruación: hace 2 años
Número de hijos: 3
MAMOGRAFÍA DIGITALIZADA BILATERAL CRÁNEO-CAUDAL Y MEDIO LATERAL OBLÍCUAS
No se observan alteraciones cutáneas ni del pezón.
Las mamas están compuestas por sectores dispersos de densidad fibroglandular (ACR tipo b).
No se visualizan calcificaciones sospechosas de malignidad.
Se evidencian calcificaciones vasculares incipientes y puntiformes aisladas en ambas mamas.
Imágenes nodulares con caracteres ganglionares en ambas regiones pectoaxilares, algunos parcialmente visualizados.
No se cuenta con mamografía previa para informe comparativo.
CONCLUSIÓN:
- Calcificaciones con caracteres benignos en ambas mamas.
Última ecografía mamaria con la que contamos informa quiste retroareolar izquierdo.
- BI-RADS ® 2 (según la ACR).
RECOMENDACIONES:
- Se sugiere correlación con ecografía mamaria actualizada y control mamográfico anual.